Edad: 74 años
Motivo del estudio: Cx conservadora de mama derecha por Cancer - Control
Antecedentes familiares: No
Terapia hormonal: No
Última menstruación: hace 22 años
Hijos: 6
MAMOGRAFÍA DIGITAL BILATERAL CRÁNEO-CAUDAL Y MEDIO LATERAL OBLÍCUAS
LAS MAMAS ESTÁN COMPUESTAS POR TEJIDO ADIPOSO CASI EN SU TOTALIDAD (MAMAS TIPO A).
EN EL CSE DE LA MAMA DERECHA SE OBSERVA RETRACCIÓN CUTÁNEA, CON ÁREA DE DISTORSIÓN DE LA ARQUITECTURA PARENQUIMATOSA A ESE NIVEL, ASOCIADA A CALCIFICACIÓN GROSERA, EN PROBLABLE RELACIÓN A CIRUGÍA ANTERIOR.
SE EVIDENCIAN CALCIFICACIONES VASCULARES, REDONDEADAS Y PUNTIFORMES AISLADAS EN AMBAS MAMAS.
IMÁGENES NODULARES CON CARACTERES GANGLIONARES EN AMBAS REGIONES PECTOAXILARES.
CONCLUSIÓN:
- ÁREA DE DISTORSIÓN PARENQUIMATOSA EN MAMA DERECHA EN RELACIÓN A CIRUGÍA ANTERIOR.
- CALCIFICACIONES CON CARACTERES BENIGNOS EN AMBAS MAMAS.
- BI-RADS 2 (Según la ACR).
RECOMENDACIONES:
- SE SUGIERE CORRELACIÓN CON ECOGRAFÍA MAMARIA, CON ESTUDIOS ANTERIORES Y CONTROL ANUAL.